Edad: 47 años
Indicación: Control
Antecedentes familiares: No
Tratamiento hormonal: No
FUM: el mes pasado
Número de hijos: 2

MAMOGRAFÍA DIGITAL BILATERAL CRÁNEO-CAUDAL Y MEDIO LATERAL OBLÍCUAS
NO SE OBSERVAN ALTERACIONES CUTÁNEAS NI DEL MAMELÓN.
LAS MAMAS ESTÁN COMPUESTAS POR SECTORES DISPERSOS DE DENSIDAD FIBROGLANDULAR (MAMAS TIPO B).
EN EL CSE, PLANO POSTERIOR DE LA MAMA IZQUIERDA, SE VISUALIZA UNA IMAGEN NODULAR OVALADA, ISODENSA, CIRCUNSCRIPTA, DE 8 MM DE DIÁMETRO MAYOR, CON CARACTERES DE GANGLIO LINFÁTICO INTRAMAMARIO.
NO SE OBSERVAN CALCIFICACIONES SOSPECHOSAS.
IMÁGENES NODULARES CON CARACTERES GANGLIONARES EN AMBAS REGIONES PECTOAXILARES.
SIN CAMBIOS SIGNIFICATIVOS CON RESPECTO A MAMOGRAFÍA ANTERIOR DE FECHA 06-02-19.
CONCLUSIÓN:
- IMAGEN NODULAR CON CARÁCTER DE GLI EN MAMA IZQUIERDA.
- BI-RADS 2 (Según la ACR).
RECOMENDACIONES:
- SE SUGIERE CORRELACIÓN CON ECOGRAFÍA MAMARIA Y CONTROL MAMOGRÁFICO ANUAL.